Edad: 47 años
Indicación: Mastectomía izquierda por Cancer
Historia familiar: No
Tratamiento hormonal: Letrozol
Última menstruación: hace 1 año
Hijos: 4

MAMOGRAFÍA DIGITALIZADA DERECHA CRÁNEO-CAUDAL, MEDIO LATERAL OBLÍCUA Y LATERAL ESTRICTA
No se observan alteraciones cutáneas ni del pezón.
La mama está compuesta por sectores dispersos de densidad fibroglandular (ACR tipo b).
No se visualizan calcificaciones sospechosas de malignidad.
Se evidencian calcificaciones puntiformes aisladas.
Imágenes nodulares con caracteres ganglionares, en la región pectoaxilar.
CONCLUSIÓN Y VALORACIÓN:
- Calcificaciones con caracteres benignos.
Última ecografía mamaria con la que contamos informa mama derecha ecográficamente normal y lecho quirúrgico izquierdo con lesión quística simple en relación a cicatriz PO.
- BI-RADS ® 2 (según la ACR).
RECOMENDACIONES:
- Se sugiere control anual.